EDAD: 53 años
MOTIVO: Control
HISTORIA FAMILIAR: No
TERAPIA HORMONAL: No
ÚLTIMA MENSTRUACIÓN: hace 1 año
HIJOS: 3
MAMOGRAFÍA DIGITALIZADA BILATERAL CRÁNEO-CAUDAL Y MEDIO LATERAL OBLÍCUAS
NO SE OBSERVAN ALTERACIONES CUTÁNEAS NI DEL PEZÓN.
LAS MAMAS SON MUY DENSAS, LO QUE DISMINUYE LA SENSIBILIDAD MAMOGRÁFICA (TIPO D).
NO SE OBSERVAN CALCIFICACIONES SOSPECHOSAS.
SE VISUALIZAN CALCIFICACIONES PUNTIFORMES AISLADAS EN AMBAS MAMAS.
IMÁGENES NODULARES VISUALIZADOS PARCIALMENTE, CON CARACTERES GANGLIONARES, EN LA REGIÓN PECTOAXILAR IZQUIERDA.
SIN CAMBIOS SIGNIFICATIVOS CON RESPECTO A MAMOGRAFÍA ANTERIOR.
CONCLUSIÓN:
- MAMAS DENSAS.
- CALCIFICACIONES CON CARACTERES BENIGNOS EN AMBAS MAMAS.
- BI-RADS 2 (Según la ACR).
RECOMENDACIONES:
- SE SUGIERE CORRELACIÓN CON ECOGRAFÍA MAMARIA DEBIDO AL PATRÓN MAMOGRÁFICO.